EDAD: 41 años
MOTIVO: Control
ANTECEDENTES FAMILIARES: No
TRATAMIENTO HORMONAL: No
ÚLTIMA MENSTRUACIÓN: este mes
NÚMERO DE HIJOS: 0
MAMOGRAFÍA DIGITALIZADA BILATERAL CRÁNEO-CAUDAL Y MEDIO LATERAL OBLÍCUAS
NO SE OBSERVAN ALTERACIONES CUTÁNEAS NI DEL PEZÓN.
LAS MAMAS SE PRESENTAN HETEROGÉNEAMENTE DENSAS QUE PODRÍA OCULTAR ALGUNOS NÓDULOS PEQUEÑOS (MAMAS TIPO C).
NO SE OBSERVAN CALCIFICACIONES SOSPECHOSAS.
IMÁGENES NODULARES VISUALIZADOS PARCIALMENTE, CON CARACTERES GANGLIONARES, EN AMBAS REGIONES PECTOAXILARES.
ECOGRAFÍA MAMARIA PREVIA INFORMA ESTUDIO SIN HALLAZGOS PATOLÓGICOS.
CONCLUSIÓN:
- MAMAS CON ÁREAS DENSAS.
- BI-RADS 1 (Según la ACR).
RECOMENDACIONES:
- SE SUGIERE CORRELACIÓN CON ECOGRAFÍA MAMARIA ACTUALIZADA DEBIDO AL PATRÓN MAMOGRÁFICO.